Edad: 39 años
Motivo: Nódulos mamarios bilaterales por ecografía
Antecedentes familiares: No
Terapia hormonal: No
FUM: este mes
Hijos: 1

MAMOGRAFÍA DIGITALIZADA BILATERAL CRÁNEO-CAUDAL Y MEDIO LATERAL OBLÍCUAS
No se observan alteraciones cutáneas ni del pezón.
Las mamas se presentan heterogéneamente densas que podría ocultar algunos nódulos pequeños (ACR tipo c).
En ambas mamas se visualizan varias opacidades nodulares ovaladas, isodensas y de márgenes oscurecidos, la de mayor tamaño se ubica en el CSE, plano posterior de la mama izquierda y mide 15 mm de diámetro mayor.
No se visualizan calcificaciones sospechosas de malignidad.
Imágenes nodulares con caracteres ganglionares en ambas regiones pectoaxilares.
CONCLUSIÓN Y VALORACIÓN:
- Mamas con áreas densas.
- Opacidades nodulares en ambas mamas, las cuales, según ecografía mamaria previa, corresponderían a formaciones quísticas y a nódulos hipoecogénicos, hallazgos probablemente benignos. BI-RADS ® 3 (según la ACR).
RECOMENDACIONES:
- Se sugiere control ecográfico semestral y control mamográfico según criterio del médico tratante.